Edad: 41 años
Motivo: Control
Historia familiar: Madre
Tratamiento hormonal: No
Última menstruación: el mes pasado
Número de hijos: 2
MAMOGRAFÍA DIGITALIZADA BILATERAL CRÁNEO-CAUDAL Y MEDIO LATERAL OBLÍCUAS
No se observan alteraciones cutáneas ni del pezón.
Las mamas se presentan heterogéneamente densas que podrían ocultar algunos nódulos pequeños (ACR tipo c).
En ambas mamas impresionan algunas opacidades nodulares ovaladas, isodensas y de márgenes oscurecidos, la de mejor delimitación se ubica en la unión de cuadrantes internos, plano medio de la mama derecha, y mide 7 mm de diámetro mayor, no descrita en mamografía anterior.
Se evidencian calcificaciones puntiformes aisladas en ambas mamas.
No se visualizan calcificaciones sospechosas de malignidad.
Las regiones pectoaxilares abarcadas se presentan libres.
CONCLUSIÓN Y VALORACIÓN:
- Mamas con áreas densas.
- Opacidades nodulares de naturaleza a determinar en ambas mamas.
- Calcificaciones con caracteres benignos en ambas mamas.
- BI-RADS ® 0 (según la ACR). Requerirá de estudio complementario.
RECOMENDACIONES:
- Se sugiere correlación con ecografía mamaria para posterior recategorización.